Edad: 56 años
Motivo del estudio: Control
Antecedentes familiares: Tía(s)
Tratamiento hormonal: No
FUM: hace 10 años
Número de hijos: 3
MAMOGRAFÍA DIGITAL BILATERAL CRÁNEO-CAUDAL Y MEDIO LATERAL OBLÍCUAS
NO SE OBSERVAN ALTERACIONES CUTÁNEAS NI DEL PEZÓN.
LAS MAMAS SE PRESENTAN HETEROGÉNEAMENTE DENSAS EN AMBAS REGIONES RETROAREOLARES, QUE PODRÍA OCULTAR ALGUNOS NÓDULOS PEQUEÑOS, EL RESTO DE LAS DOS MAMAS SE COMPONE DE SECTORES DISPERSOS DE DENSIDAD FIBROGLANDULAR (MAMAS TIPO C).
EN EL CSE, PLANO MEDIO DE LA MAMA IZQUIERDA, SE VISUALIZA UN ÁREA DE ASIMETRÍA FOCAL, LA CUAL NO PRESENTA CAMBIOS SIGNIFICATIVOS CON RESPECTO A MAMOGRAFÍA ANTERIOR.
NO SE OBSERVAN CALCIFICACIONES SOSPECHOSAS.
SE EVIDENCIAN CALCIFICACIONES VASCULARES INCIPIENTES Y PUNTIFORMES AISLADAS EN AMBAS MAMAS.
IMÁGENES NODULARES CON CARACTERES GANGLIONARES, EN AMBAS REGIONES PECTOAXILARES.
CONCLUSIÓN:
- MAMAS CON ÁREAS DENSAS.
- ÁREA DE DENSIDAD FOCAL ASIMÉTRICA EN MAMA IZQUIERDA.
- CALCIFICACIONES CON CARACTERES BENIGNOS EN AMBAS MAMAS.
- BI-RADS 0 (Según la ACR). Requerirá de estudio complementario.
RECOMENDACIONES:
- SE SUGIERE ECOGRAFÍA MAMARIA PARA POSTERIOR RECATEGORIZACIÓN.